Edad: 57 años
Indicación: Control
Historia familiar: No
Terapia hormonal: No
Última menstruación: hace 4 años
Hijos: 3
MAMOGRAFÍA DIGITALIZADA BILATERAL CRÁNEO-CAUDAL Y MEDIO LATERAL OBLÍCUAS
NO SE OBSERVAN ALTERACIONES CUTÁNEAS NI DEL PEZÓN.
LAS MAMAS ESTÁN COMPUESTAS POR SECTORES DISPERSOS DE DENSIDAD FIBROGLANDULAR (MAMAS TIPO B).
NO SE OBSERVAN CALCIFICACIONES SOSPECHOSAS.
SE VISUALIZAN CALCIFICACIONES VASCULARES INCIPIENTES Y PUNTIFORMES AISLADAS EN AMBAS MAMAS.
IMÁGENES NODULARES CON CARACTERES GANGLIONARES EN AMBAS REGIONES PECTOAXILARES.
OBS: EN LA INCIDENCIAS DEL LADO IZQUIERDO SE EVIDENCIAN MÚLTIPLES IMÁGENES DENSAS LINEALES Y PUNTIFORMES, QUE CORRESPONDERÍAN A DEFECTOS ARTEFACTUALES.
CONCLUSIÓN:
- CALCIFICACIONES CON CARACTERES BENIGNOS EN AMBAS MAMAS.
- BI-RADS 2 (Según la ACR).
RECOMENDACIONES:
- SE SUGIERE CORRELACIÓN CON ECOGRAFÍA MAMARIA Y CONTROL MAMOGRÁFICO ANUAL.